Edad: 77 años
Motivo: Mastectomía izquierda – Control
Historia familiar: No
Tratamiento hormonal: No
FUM: hace 26 años
Número de hijos: 5

MAMOGRAFÍA DIGITALIZADA DERECHA CRÁNEO-CAUDAL, MEDIO LATERAL OBLÍCUA Y LATERAL ESTRICTA
No se observan alteraciones cutáneas ni del pezón.
La mama está compuesta por sectores dispersos de densidad fibroglandular (tipo b).
No se observan calcificaciones sospechosas.
Se visualizan calcificaciones vasculares y una anular.
Imágenes nodulares con caracteres ganglionares en la región pectoaxilar.
Sin cambios significativos con respecto a mamografía anterior.
CONCLUSIÓN:
- Calcificaciones con caracteres benignos.
- Bi-rads 2 (según la ACR).
RECOMENDACIONES:
- Sugerimos control mamográfico anual.